Edad: 37 años
Motivo del estudio: Primer control mamográfico
Historia familiar: No
Tratamiento hormonal: No
Última menstruación: este mes
Hijos: 3

MAMOGRAFÍA DIGITALIZADA BILATERAL CRÁNEO-CAUDAL Y MEDIO LATERAL OBLÍCUAS
No se observan alteraciones cutáneas ni del pezón.
Las mamas se presentan heterogéneamente densas que podría ocultar algunos nódulos pequeños (ACR tipo c).
En el CII de la mama derecha, y con proyección periférica, se observa una pequeña opacidad nodular, con caracteres de nevus cutáneo.
Se evidencian calcificaciones puntiformes aisladas en la mama derecha.
No se visualizan calcificaciones sospechosas de malignidad.
Imágenes nodulares con caracteres ganglionares en la región pectoaxilar izquierda.
No se cuenta con estudios previos para informe comparativo.
IMPRESIÓN DIAGNOSTICA Y VALORACIÓN:
- Mamas con áreas densas.
- Calcificaciones con caracteres benignos en la mama derecha.
- BI-RADS ® 2 (según la ACR).
RECOMENDACIONES:
- Se sugiere correlación con ecografía mamaria debido al patrón mamográfico.